EDAD: 49 años
MOTIVO: Control
HISTORIA FAMILIAR: Tía(s)
TRATAMIENTO HORMONAL: No
FUM: el mes pasado
NÚMERO DE HIJOS: 2
MAMOGRAFÍA DIGITALIZADA BILATERAL CRÁNEO-CAUDAL Y MEDIO LATERAL OBLÍCUAS
No se observan alteraciones cutáneas ni del pezón.
Las mamas se presentan heterogéneamente densas que podría ocultar algunos nódulos pequeños (ACR tipo c).
En ambas mamas impresionan áreas de asimetrías, de aspecto nodular, ya delimitadas en mamografía anterior, y las cuales requerirán de evaluación complementaria.
No se visualizan calcificaciones sospechosas de malignidad.
Se evidencian calcificaciones vasculares incipientes y redondeadas aisladas en ambas mamas.
Imágenes nodulares con caracteres ganglionares en ambas regiones pectoaxilares.
CONCLUSIÓN Y VALORACIÓN:
- Mamas con áreas densas.
- Asimetrías nodulares en ambas mamas.
- Calcificaciones con caracteres benignos en ambas mamas.
- BI-RADS ® 0 (según la ACR).
RECOMENDACIONES:
- Se sugiere ecografía mamaria para posterior recategorización.